Edad: 55 años
Indicación: Primer control mamográfico
Historia familiar: No
Terapia hormonal: No
FUM: este mes
Hijos: 4

MAMOGRAFÍA DIGITALIZADA BILATERAL CRÁNEO-CAUDAL Y MEDIO LATERAL OBLÍCUAS
NO SE OBSERVAN ALTERACIONES CUTÁNEAS NI DEL PEZÓN.
LAS MAMAS ESTÁN COMPUESTAS POR SECTORES DISPERSOS DE DENSIDAD FIBROGLANDULAR (MAMAS TIPO B).
EN LA INCIDENCIA MLO, REGIÓN SUPERIOR, PLANO POSTERIOR DE LA MAMA DERECHA, IMPRESIONA UN ÁREA DE ASIMETRÍA, LA CUAL REQUERIRÁ DE EVALUACIÓN COMPLEMENTARIA.
NO SE OBSERVAN CALCIFICACIONES SOSPECHOSAS.
SE VISUALIZA UNA CALCIFICACIÓN ANULAR EN LA MAMA DERECHA.
LAS REGIONES PECTOAXILARES ABARCADAS SE PRESENTAN LIBRES.
CONCLUSIÓN:
- ÁREA DE ASIMETRÍA EN MAMA DERECHA.
- CALCIFICACIÓN CON CARÁCTER BENIGNO EN LA MAMA DERECHA.
- BI-RADS 0 (Según la ACR). Requerirá de estudio complementario.
RECOMENDACIONES:
- SE SUGIERE ECOGRAFÍA MAMARIA PARA POSTERIOR RECATEGORIZACIÓN.